Edad: 40 años
Motivo: Control
Antecedentes familiares: Tía(s)
Terapia hormonal: No
Última menstruación: este mes
Número de hijos: 2

MAMOGRAFÍA DIGITALIZADA BILATERAL CRÁNEO-CAUDAL Y MEDIO LATERAL OBLÍCUAS
No se observan alteraciones cutáneas ni del pezón.
Las mamas se presentan heterogéneamente densas que podrían ocultar algunos nódulos pequeños (mamas tipo c).
No se observan calcificaciones sospechosas.
Se evidencian calcificaciones puntiformes aisladas en ambas mamas.
En la región pectoaxilar izquierda, impresiona estroma mamario, compatible con mama supernumeraria Tipo IV (clasificación de Kajava).
Imágenes nodulares con caracteres ganglionares en ambas regiones pectoaxilares.
Sin cambios significativos con respecto a mamografía anterior.
CONCLUSIÓN:
- Mamas con áreas densas.
- Calcificaciones con caracteres benignos en ambas mamas.
- Imagen sugerente de mama axilar izquierda.
- Bi-rads 2 (según la ACR).
RECOMENDACIONES:
- Se sugiere correlación con ecografía mamaria debido al patrón mamográfico.